Edad: 51 años
Motivo del estudio: Control
Antecedentes familiares: No
Terapia hormonal: T4
Última menstruación: hace 2 meses
Hijos: 1

MAMOGRAFÍA DIGITALIZADA BILATERAL CRÁNEO-CAUDAL Y MEDIO LATERAL OBLÍCUAS
No se observan alteraciones cutáneas ni del pezón.
Las mamas se presentan heterogéneamente densas que podría ocultar algunos nódulos pequeños (ACR tipo c).
Se evidencian calcificaciones puntiformes aisladas en ambas mamas.
No se visualizan calcificaciones sospechosas de malignidad.
Imágenes nodulares con caracteres ganglionares, en ambas regiones pectoaxilares.
No se cuenta con mamografía previa para informe comparativo.
CONCLUSIÓN Y VALORACIÓN:
- Mamas con áreas densas.
- Calcificaciones con caracteres benignos en ambas mamas.
Ecografía mamaria con la que contamos informa quiste mamario derecho.
- BI-RADS ® 2 (según la ACR).
RECOMENDACIONES:
- Se sugiere correlación con ecografía mamaria actualizada y control mamográfico anual.